Edad: 53 años
Indicación: Control
Historia familiar: No
Tratamiento hormonal: No
Última menstruación: hace 23 años
Hijos: 2

MAMOGRAFÍA DIGITAL BILATERAL CRÁNEO-CAUDAL Y MEDIO LATERAL OBLÍCUAS
NO SE OBSERVAN ALTERACIONES CUTÁNEAS NI DEL MAMELÓN.-
LAS MAMAS ESTÁN COMPUESTAS POR SECTORES DISPERSOS DE DENSIDAD FIBROGLANDULAR, OBSERVÁNDOSE MAYOR CONFLUENCIA ESTROMAL EN AMBAS REGIONES RETROAREOLARES (MAMAS TIPO B).-
NO SE OBSERVAN CALCIFICACIONES SOSPECHOSAS.-
SE VISUALIZAN CALCIFICACIONES VASCULARES INCIPIENTES Y PUNTIFORMES AISLADAS EN AMBAS MAMAS.-
IMÁGENES NODULARES CON CARACTERES GANGLIONARES EN AMBAS REGIONES PECTOAXILARES.-
CONCLUSIÓN:
- CALCIFICACIONES CON CARACTERES BENIGNOS EN AMBAS MAMAS.-
- BI-RADS 2 (Según la ACR).
RECOMENDACIONES:
- SE SUGIERE CORRELACIÓN CON ECOGRAFÍA MAMARIA Y CONTROL ANUAL.-